EDAD: 62 años
MOTIVO DEL ESTUDIO: Primer control mamográfico
ANTECEDENTES FAMILIARES: No
TERAPIA HORMONAL: No
ÚLTIMA MENSTRUACIÓN: hace 23 años
HIJOS: 2
MAMOGRAFÍA DIGITAL BILATERAL CRÁNEO-CAUDAL Y MEDIO LATERAL OBLÍCUAS
NO SE OBSERVAN ALTERACIONES CUTÁNEAS NI DEL MAMELÓN.
LAS MAMAS ESTÁN COMPUESTAS POR SECTORES DISPERSOS DE DENSIDAD FIBROGLANDULAR (MAMAS TIPO B).
EN LA UNIÓN DE CUADRANTES SUPERIORES, PLANO MEDIO DE LA MAMA IZQUIERDA, SE VISUALIZA UNA IMAGEN NODULAR HIPERDENSA, IRREGULAR Y DE MARGEN INDISTINTO, DE APROXIMADAMENTE 22 MM DE DIÁMETRO.
SE OBSERVAN CALCIFICACIONES REDONDEADAS AISLADAS EN AMBAS MAMAS.
IMÁGENES NODULARES CON CARACTERES GANGLIONARES EN AMBAS REGIONES PECTOAXILARES, LAS DEL LADO IZQUIERDO IMPRESIONAN DE DENSIDAD AUMENTADA.
CONCLUSIÓN:
- IMAGEN NODULAR SOSPECHOSA EN MAMA IZQUIERDA.
- ADENOPATÍA PECTOAXILAR IZQUIERDA.
- BI-RADS 4C (Según la ACR).
RECOMENDACIONES:
- SE SUGIERE ECOGRAFÍA MAMARIA Y CARACTERIZACIÓN HISTOLÓGICA.